Edad: 47 años
Indicación: Control
Historia familiar: No
Terapia hormonal: T4
Última menstruación: el mes pasado
Hijos: 1

MAMOGRAFÍA DIGITAL BILATERAL CRÁNEO-CAUDAL Y MEDIO LATERAL OBLÍCUAS
NO SE OBSERVAN ALTERACIONES CUTÁNEAS NI DEL MAMELÓN.
LAS MAMAS SON MUY DENSAS, LO QUE DISMINUYE LA SENSIBILIDAD MAMOGRÁFICA (TIPO D).
EN LA UNIÓN DE CUADRANTES SUPERIORES, PLANO ANTERIOR-MEDIO DE LA MAMA DERECHA, IMPRESIONA UNA IMAGEN NODULAR, OVALADA, ISODENSA, CIRCUSNCRITA, DE 22 MM DE DIÁMETRO MAYOR.
NO SE OBSERVAN CALCIFICACIONES SOSPECHOSAS.
SE VISUALIZAN CALCIFICACIONES PUNTIFORMES AISLADAS EN AMBAS MAMAS.
IMÁGENES NODULARES CON CARACTERES GANGLIONARES EN AMBAS REGIONES PECTOAXILARES.
SIN CAMBIOS SIGNIFICATIVOS CON RESPECTO A MAMOGRAFÍAS ANTERIORES REALIZADAS EN EL 2019 Y 2021 EN ESTE MISMO SERVICIO.
CONCLUSIÓN:
- MAMAS DENSAS.
- CALCIFICACIONES CON CARACTERES BENIGNOS EN AMBAS MAMAS.
- IMAGEN NODULAR EN MAMA DERECHA, LA CUAL SEGÚN ECOGRAFÍA MAMARIA REALIZADA EN FECHA 25-02-20 CORRESPONDERÍA A PROBABLE LIPOMA. BI-RADS 2 (Según la ACR).
RECOMENDACIONES:
- SE SUGIERE CORRELACIÓN CON ECOGRAFÍA MAMARIA ACTUALIZADA Y CONTROLES SEGÚN CRITERIO DEL MÉDICO TRATANTE.